Edad: 56 años
Motivo del estudio: Nódulo palpable en axilar derecha
Historia familiar: No
Tratamiento hormonal: No
FUM: hace 4 años
Hijos: 8
MAMOGRAFÍA DIGITALIZADA BILATERAL CRÁNEO-CAUDAL Y MEDIO LATERAL OBLÍCUAS
No se observan alteraciones cutáneas ni del pezón.
Las mamas están compuestas por sectores dispersos de densidad fibroglandular (mamas tipo b).
En la incidencia MLO, región superior, plano profundo de la mama derecha, se visualiza una imagen nodular ovalada, hiperdensa, circunscrita, de 9 mm de diámetro mayor (¿adenopatía?).
No se observan calcificaciones sospechosas.
Se evidencian calcificaciones vasculares incipientes en ambas mamas.
Imagen nodular visualizado parcialmente, con carácter ganglionar, en la región pectoaxilar derecha.
CONCLUSIÓN:
- Imagen nodular de naturaleza a determinar en región pectoaxilar derecha.
- Calcificaciones con caracteres benignos en ambas mamas.
- Bi-rads 0 (según la ACR). Requerirá de estudio complementario.
RECOMENDACIONES:
- Se sugiere ecografía mamaria y de la región axilar para posterior recategorización.